Edad: 39 años
Motivo del estudio: Primer control mamográfico
Historia familiar: Prima(s)
Terapia hormonal: No
Última menstruación: el mes pasado
Hijos: 3

MAMOGRAFÍA DIGITAL BILATERAL CRÁNEO-CAUDAL Y MEDIO LATERAL OBLÍCUAS
NO SE OBSERVAN ALTERACIONES CUTÁNEAS.
LAS MAMAS SE PRESENTAN HETEROGÉNEAMENTE DENSAS QUE PODRÍA OCULTAR ALGUNOS NÓDULOS PEQUEÑOS (MAMAS TIPO C).
NO SE OBSERVAN CALCIFICACIONES SOSPECHOSAS.
SE EVIDENCIAN CALCIFICACIONES PUNTIFORMES AISLADAS EN AMBAS MAMAS.
EN REGIÓN PECTOAXILAR DERECHA SE IMPRESIONA ESTROMA MAMARIO ESCASO, COMPATIBLE CON MAMA SUPERNUMERARIA TIPO IV (CLASIFICACIÓN DE KAJAVA).
IMÁGENES NODULARES CON CARACTERES GANGLIONARES EN AMBAS REGIONES PECTOAXILARES, LA DEL LADO DERECHO PARCIALMENTE VISUALIZADA.
CONCLUSIÓN:
- MAMAS CON ÁREAS DENSAS.
- CALCIFICACIONES CON CARACTERES BENIGNOS EN AMBAS MAMAS.
- IMAGEN SUGERENTE DE MAMA AXILAR DERECHA.
- BI-RADS 2 (Según la ACR).-
RECOMENDACIONES:
- SE SUGIERE CORRELACIÓN CON ECOGRAFÍA MAMARIA DEBIDO AL PATRÓN MAMOGRÁFICO.